Edad: 27 años
Indicación: Control pre quirúrgico
Antecedentes familiares: No
Tratamiento hormonal: No
Última menstruación: el mes pasado
Hijos: 0
MAMOGRAFÍA DIGITAL BILATERAL CRÁNEO-CAUDAL Y MEDIO LATERAL OBLÍCUAS
NO SE OBSERVAN ALTERACIONES CUTÁNEAS NI DEL MAMELÓN.
LAS MAMAS SE PRESENTAN HETEROGÉNEAMENTE DENSAS QUE PODRÍAN OCULTAR ALGUNOS NÓDULOS PEQUEÑOS (MAMAS TIPO C).
EN AMBAS MAMAS IMPRESIONAN ALGUNAS IMÁGENES NODULARES OVALADAS, ISODENSAS Y DE MÁRGENES OSCURECIDOS, QUE MIDEN ENTRE 4 Y 6 MM DE DIÁMETRO MAYOR, LAS CUALES REQUERIRÁN DE EVALUACIÓN ECOGRÁFICA.
NO SE OBSERVAN CALCIFICACIONES SOSPECHOSAS.
SE EVIDENCIAN CALCIFICACIONES PUNTIFORMES AISLADAS EN AMBAS MAMAS.
LAS REGIONES PECTOAXILARES ABARCADAS SE PRESENTAN LIBRES.
CONCLUSIÓN:
- MAMAS CON ÁREAS DENSAS.
- IMÁGENES NODULARES DE NATURALEZA A DETERMINAR EN AMBAS MAMAS.
- CALCIFICACIONES CON CARACTERES BENIGNOS EN AMBAS MAMAS.
- BI-RADS 0 (Según la ACR). Requerirá de estudios complementario.
RECOMENDACIONES:
- SE SUGIERE ECOGRAFÍA MAMARIA PARA POSTERIOR RECATEGORIZACIÓN.